Edad: 51 años
Indicación: Control
Historia familiar: No
Terapia hormonal: No
Última menstruación: este mes
Hijos: 2

MAMOGRAFÍA DIGITALIZADA BILATERAL CRÁNEO-CAUDAL Y MEDIO LATERAL OBLÍCUAS
No se observan alteraciones cutáneas ni del pezón.
Las mamas están compuestas por sectores dispersos de densidad fibroglandular (ACR tipo b).
En ambas mamas se visualizan algunas imágenes nodulares, más numerosas del lado izquierdo, ovaladas, isodensas, circunscritas, que miden entre 3 y 8 mm de diámetro mayor.
No se evidencian calcificaciones sospechosas de malignidad.
Imágenes nodulares con caracteres ganglionares en ambas regiones pectoaxilares.
No se cuenta con estudios anteriores para informe comparativo.
CONCLUSIÓN Y VALORACIÓN:
- Imágenes nodulares de naturaleza a determinar en ambas mamas.
- BI-RADS ® 0 (según la ACR).
RECOMENDACIONES:
- Se sugiere ecografía mamaria para posterior recategorización.